EDAD: 64 años
MOTIVO DEL ESTUDIO: Control
HISTORIA FAMILIAR: No
TRATAMIENTO HORMONAL: No
FUM: hace 9 años
NÚMERO DE HIJOS: 0

MAMOGRAFÍA DIGITALIZADA BILATERAL CRÁNEO-CAUDAL Y MEDIO LATERAL OBLÍCUAS
No se observan alteraciones cutáneas ni del pezón.
Las mamas están compuestas por sectores dispersos de densidad fibroglandular (ACR tipo b).
Se evidencian calcificaciones redondeadas y puntiformes aisladas en ambas mamas.
No se visualizan calcificaciones sospechosas de malignidad.
Imágenes nodulares con caracteres ganglionares, en ambas regiones pectoaxilares.
En estudio actual no logramos delimitar área de asimetría focal en mama izquierda, descrita en mamografía anterior.
Ecografía mamaria con la que contamos informa mamas ecográficamente normales.
CONCLUSIÓN Y VALORACIÓN:
- Calcificaciones con caracteres benignos en ambas mamas.
- BI-RADS ® 2 (según la ACR).
RECOMENDACIONES:
- Se sugiere control anual.